Edad: 63 años
Indicación: Control
Historia familiar: No
Tratamiento hormonal: No
Última menstruación: hace 13 años
Hijos: 5

MAMOGRAFÍA DIGITAL BILATERAL CRÁNEO-CAUDAL Y MEDIO LATERAL OBLÍCUAS
NO SE OBSERVAN ALTERACIONES CUTÁNEAS NI DEL MAMELÓN.
LAS MAMAS SE PRESENTAN HETEROGÉNEAMENTE DENSAS QUE PODRÍA OCULTAR ALGUNOS NÓDULOS PEQUEÑOS (MAMAS TIPO C).
NO SE OBSERVAN CALCIFICACIONES SOSPECHOSAS.
SE VISUALIZAN CALCIFICACIONES VASCULARES INCIPIENTES Y PUNTIFORMES AISLADAS EN AMBAS MAMAS Y UNA CALCIFICACIÓN GROSERA EN LA MAMA DERECHA.
IMÁGENES NODULARES CON CARACTERES GANGLIONARES EN AMBAS REGIONES PECTOAXILARES.
CONCLUSIÓN:
- MAMAS CON ÁREAS DENSAS.
- CALCIFICACIONES CON CARACTERES BENIGNOS EN AMBAS MAMAS.
- BI-RADS 2 (Según la ACR).
RECOMENDACIONES:
- SE SUGIERE CORRELACIÓN CON ECOGRAFÍA MAMARIA DEBIDO AL PATRÓN MAMOGRÁFICO.